Edad: 42 años
Motivo: Primer control mamográfico
Historia familiar: No
Terapia hormonal: No
FUM: este mes
Hijos: 1

MAMOGRAFÍA DIGITAL BILATERAL CRÁNEO-CAUDAL Y MEDIO LATERAL OBLÍCUAS
NO SE OBSERVAN ALTERACIONES CUTÁNEAS NI DEL MAMELÓN.
LAS MAMAS SE PRESENTAN HETEROGÉNEAMENTE DENSAS QUE PODRÍAN OCULTAR ALGUNOS NÓDULOS PEQUEÑOS (MAMAS TIPO C).
EN EL CSI, PLANO POSTERIOR DE LA MAMA IZQUIERDA, SE VISUALIZA UNA IMAGEN NODULAR OVALADA, ISODENSA, CIRCUNSCRITA, DE 5 MM DE DIÁMETRO MAYOR.
NO SE OBSERVAN CALCIFICACIONES SOSPECHOSAS.
SE EVIDENCIAN CALCIFICACIONES PUNTIFORMES AISLADAS EN AMBAS MAMAS.
IMÁGENES NODULARES CON CARACTERES GANGLIONARES EN LA REGIÓN PECTOAXILAR IZQUIERDA.
CONCLUSIÓN:
- MAMAS CON ÁREAS DENSAS.
- IMAGEN NODULAR DE NATURALEZA A DETERMINAR EN MAMA IZQUIERDA.
- CALCIFICACIONES CON CARACTERES BENIGNOS EN AMBAS MAMAS.
- BI-RADS 0 (Según la ACR). Requerirá de estudio complementario.
RECOMENDACIONES:
- SE SUGIERE ECOGRAFÍA MAMARIA PARA POSTERIOR RECATEGORIZACIÓN.